Edad: 52 años
Motivo del estudio: Control
Antecedentes familiares: Tía(s)
Tratamiento hormonal: No
FUM: hace 7 años
Hijos: 3
MAMOGRAFÍA DIGITALIZADA BILATERAL CRÁNEO-CAUDAL Y MEDIO LATERAL OBLÍCUAS
NO SE OBSERVAN ALTERACIONES CUTÁNEAS NI DEL PEZÓN.
LAS MAMAS ESTÁN COMPUESTAS POR SECTORES DISPERSOS DE DENSIDAD FIBROGLANDULAR (MAMAS TIPO B).
NO SE OBSERVAN CALCIFICACIONES SOSPECHOSAS.
SE VISUALIZAN CALCIFICACIONES PUNTIFORMES AISLADAS EN AMBAS MAMAS.
IMÁGENES NODULARES CON CARACTERES GANGLIONARES EN AMBAS REGIONES PECTOAXILARES.
OBS: EN LA INCIDENCIAS DEL LADO IZQUIERDO SE EVIDENCIAN MÚLTIPLES IMÁGENES DENSAS LINEALES Y PUNTIFORMES, QUE CORRESPONDERÍAN A DEFECTOS ARTEFACTUALES.
CONCLUSIÓN:
- CALCIFICACIONES CON CARACTERES BENIGNOS EN AMBAS MAMAS.
- BI-RADS 2 (Según la ACR).
RECOMENDACIONES:
- SE SUGIERE CONTROL MAMOGRÁFICO ANUAL.